Edad: 52 años
Indicación: Control
Antecedentes familiares: Abuela(s)
Tratamiento hormonal: No
FUM: hace 5 años
Hijos: 2
MAMOGRAFÍA DIGITALIZADA BILATERAL CRÁNEO-CAUDAL Y MEDIO LATERAL OBLÍCUAS
No se observan alteraciones cutáneas ni del pezón.
Las mamas están compuestas por sectores dispersos de densidad fibroglandular (ACR tipo b).
En ambas mamas impresionan algunas opacidades nodulares ovaladas, isodensas y de márgenes oscurecidos, que miden entre 3 y 6 mm de diámetro mayor, ya descritas en mamografía anterior.
Se evidencian calcificaciones puntiformes aisladas en ambas mamas.
No se visualizan calcificaciones sospechosas de malignidad.
Imágenes nodulares con caracteres ganglionares en ambas regiones pectoaxilares.
En última mamografía con la que contamos, se describe mama axilar izquierda.
CONCLUSIÓN:
- Opacidades nodulares de naturaleza a determinar en ambas mamas.
- Calcificaciones con caracteres benignos en ambas mamas.
- BI-RADS ® 0 (según la ACR).
RECOMENDACIONES:
- Se sugiere ecografía mamaria para posterior recategorización.